Edad: 66 años
Indicación: Primer control mamográfico
Historia familiar: No
Terapia hormonal: No
Última menstruación: hace 16 años
Número de hijos: 10

MAMOGRAFÍA DIGITALIZADA BILATERAL CRÁNEO-CAUDAL Y MEDIO LATERAL OBLÍCUAS
No se observan alteraciones cutáneas ni del pezón.
Las mamas están compuestas por tejido adiposo casi en su totalidad (ACR tipo a).
En la incidencia MLO, región superior, plano posterior de la mama derecha, se visualiza una imagen nodular ovalada, isodensa, circunscripta, de 5 mm de diámetro mayor, con caracteres de ganglio linfático intramamario.
No se logra apreciar asimetrías ni distorsión de la arquitectura parenquimatosa.
Se evidencian calcificaciones vasculares incipientes en ambas mamas.
No se visualizan calcificaciones sospechosas de malignidad.
Imágenes nodulares con caracteres ganglionares, en ambas regiones pectoaxilares.
No se cuenta con estudios previos para informe comparativo.
CONCLUSIÓN Y VALORACIÓN:
- Imagen nodular con carácter de GLI en mama derecha.
- Calcificaciones con caracteres benignos en ambas mamas.
- BI-RADS ® 2 (según la ACR).
RECOMENDACIONES:
- Se sugiere control mamográfico anual.